EDAD: 69 años
INDICACIÓN: Control
ANTECEDENTES FAMILIARES: Madre
TERAPIA HORMONAL: No
ÚLTIMA MENSTRUACIÓN: hace 21 años
HIJOS: 4
MAMOGRAFÍA DIGITALIZADA BILATERAL CRÁNEO-CAUDAL Y MEDIO LATERAL OBLÍCUAS
NO SE OBSERVAN ALTERACIONES CUTÁNEAS NI DEL PEZÓN.
LAS MAMAS ESTÁN COMPUESTAS POR SECTORES DISPERSOS DE DENSIDAD FIBROGLANDULAR (MAMAS TIPO B).
NO SE OBSERVAN CALCIFICACIONES SOSPECHOSAS.
SE VISUALIZAN CALCIFICACIONES VASCULARES INCIPIENTES Y PUNTIFORMES AISLADAS EN AMBAS MAMAS.
IMÁGENES NODULARES CON CARACTERES GANGLIONARES EN AMBAS REGIONES PECTOAXILARES.
SIN CAMBIOS SIGNIFICATIVOS CON RESPECTO A MAMOGRAFÍA ANTERIOR REALIZADA EL 27-01-21 EN ESTE MISMO SERVICIO.
OBS: EN LA INCIDENCIAS DEL LADO IZQUIERDO SE EVIDENCIAN MÚLTIPLES IMÁGENES DENSAS LINEALES Y PUNTIFORMES, QUE CORRESPONDERÍAN A DEFECTOS ARTEFACTUALES.
CONCLUSIÓN:
- CALCIFICACIONES CON CARACTERES BENIGOS EN AMBAS MAMAS.
- BI-RADS 2 (Según la ACR).
RECOMENDACIONES:
- SE SUGIERE CONTROL MAMOGRÁFICO ANUAL.